EDAD: 43 años
INDICACIÓN: Mastectomía derecha – Control
ANTECEDENTES FAMILIARES: No
TRATAMIENTO HORMONAL: No
FUM: este mes
HIJOS: 0
MAMOGRAFÍA DIGITALIZADA IZQUIERDA CRÁNEO-CAUDAL, MEDIO LATERAL OBLÍCUA Y LATERAL ESTRICTA
No se observan alteraciones cutáneas ni del pezón.
La mama se presenta heterogéneamente densa, lo que podría ocultar algunos nódulos pequeños (mama tipo c).
No se observan calcificaciones sospechosas.
Se visualizan calcificaciones puntiformes aisladas.
La región pectoaxilar abarcada se presenta libre.
Sin cambios significativos con respecto a mamografía anterior.
Ecografía mamaria previa informa mama izquierda sin cambios patológicos.
CONCLUSIÓN:
- Mama con áreas densas.
- Calcificaciones con caracteres benignos.
- Bi-rads 2 (según la ACR).
RECOMENDACIONES:
- Sugerimos control anual.